Edad: 54 años
Indicación: Control
Antecedentes familiares: No
Terapia hormonal: No
Última menstruación: hace 6 años
Hijos: 3

MAMOGRAFÍA DIGITALIZADA BILATERAL CRÁNEO-CAUDAL Y MEDIO LATERAL OBLÍCUAS
No se observan alteraciones cutáneas ni del pezón.
Las mamas están compuestas por sectores dispersos de densidad fibroglandular, observándose mayor confluencia estromal en ambas regiones retroareolares (ACR tipo b).
Se evidencian calcificaciones vasculares incipientes en ambas mamas.
No se visualizan calcificaciones sospechosas de malignidad.
Imagen nodular con carácter ganglionar en la región pectoaxilar derecha.
Sin cambios significativos con respecto a mamografías anteriores.
Ecografía mamaria previa informa mamas ecográficamente normales.
CONCLUSIÓN Y VALORACIÓN:
- Calcificaciones con caracteres benignos en ambas mamas.
- BI-RADS ® 2 (según la ACR).
RECOMENDACIONES:
- Se sugiere control anual.